EDAD: 48 años
INDICACIÓN: Control
HISTORIA FAMILIAR: Abuela(s)
TRATAMIENTO HORMONAL: No
FUM: hace 4 meses
NÚMERO DE HIJOS: 2
MAMOGRAFÍA DIGITAL BILATERAL CRÁNEO-CAUDAL Y MEDIO LATERAL OBLÍCUAS
NO SE OBSERVAN ALTERACIONES CUTÁNEAS NI DEL MAMELÓN.
LAS MAMAS SE PRESENTAN HETEROGÉNEAMENTE DENSAS QUE PODRÍA OCULTAR ALGUNOS NÓDULOS PEQUEÑOS (MAMAS TIPO C).
EN LA REGIÓN RETROAREOLAR, PLANO ANTERIOR DE LA MAMA DERECHA, SE VISUALIZA UN ÁREA DE ASIMETRÍA FOCAL, YA VISUALIZADA EN MAMOGRAFÍAS ANTERIORES DEL 2019 Y 2020, LA CUAL PODRÍA CORRESPONDER A UNA SUPERPOSICIÓN ESTROMAL Y REQUERIRÁ DE EVALUACIÓN COMPLEMENTARIA.
NO SE OBSERVAN CALCIFICACIONES SOSPECHOSAS.
IMÁGENES NODULARES CON CARACTERES GANGLIONARES EN AMBAS REGIONES PECTOAXILARES.
CONCLUSIÓN:
- MAMAS CON ÁREAS DENSAS.
- ÁREA DE ASIMETRÍA FOCAL EN MAMA DERECHA.
- BI-RADS 0 (Según la ACR). Requerirá de estudio complementario.
RECOMENDACIONES:
- SE SUGIERE ECOGRAFÍA MAMARIA PARA POSTERIOR RECATEGORIZACIÓN.